EDAD: 60 años
MOTIVO DEL ESTUDIO: Pérdida de líquido sanguinolento por el pezón derecho
ANTECEDENTES FAMILIARES: No
TRATAMIENTO HORMONAL: No
ÚLTIMA MENSTRUACIÓN: hace 10 años
NÚMERO DE HIJOS: 4
MAMOGRAFÍA DIGITAL BILATERAL CRÁNEO-CAUDAL Y MEDIO LATERAL OBLÍCUAS
NO SE OBSERVAN ALTERACIONES CUTÁNEAS NI DEL MAMELÓN.
LAS MAMAS ESTÁN COMPUESTAS POR TEJIDO ADIPOSO CASI EN SU TOTALIDAD (TIPO A).
NO SE OBSERVAN CALCIFICACIONES SOSPECHOSAS.
SE EVIDENCIAN CALCIFICACIONES PUNTIFORMES AISLADAS EN AMBAS MAMAS.
IMAGEN NODULAR CON CARÁCTER GANGLIONAR, EN LA REGIÓN PECTOAXILAR DERECHA.
CONCLUSIÓN:
- CALCIFICACIONES CON CARACTERES BENIGNOS EN AMBAS MAMAS.
- BI-RADS 2 (Según la ACR).
RECOMENDACIONES:
- SE SUGIERE CORRELACIÓN CON ECOGRAFÍA MAMARIA DEBIDO AL ANTECEDENTE DE LA PACIENTE Y CONTROL MAMOGRÁFICO ANUAL.